Edad: 62 años
Indicación: Control
Historia familiar: No
Terapia hormonal: No
FUM: hace 16 años
Número de hijos: 2

MAMOGRAFÍA DIGITAL BILATERAL CRÁNEO-CAUDAL Y MEDIO LATERAL OBLÍCUAS
NO SE OBSERVAN ALTERACIONES CUTÁNEAS NI DEL MAMELÓN.
LAS MAMAS ESTÁN COMPUESTAS POR SECTORES DISPERSOS DE DENSIDAD FIBROGLANDULAR (MAMAS TIPO B).
EN LA UNIÓN DE CUADRANTES EXTERNOS, PLANO ANTERIOR DE LA MAMA DERECHA, IMPRESIONA UNA IMAGEN NODULAR OVALADA, ISODENSA, CIRCUNSCRITA, DE 6 MM DE DIÁMETRO MAYOR (¿GANGLIO LINFÁTICO INTRAMAMARIO?).
NO SE OBSERVAN CALCIFICACIONES SOSPECHOSAS.
SE VISUALIZAN CALCIFICACIONES VASCULARES INCIPIENTES Y REDONDEADAS AISLADAS EN AMBAS MAMAS.
IMÁGENES NODULARES CON CARACTERES GANGLIONARES, EN AMBAS REGIONES PECTOAXILARES.
CONCLUSIÓN:
- IMAGEN NODULAR DE NATURALEZA A DETERMINAR EN MAMA DERECHA.
- CALCIFICACIONES CON CARACTERES BENIGNOS EN AMBAS MAMAS.
- BI-RADS 0 (Según la ACR). Requerirá de estudio complementario.
RECOMENDACIONES:
- SE SUGIERE ECOGRAFÍA MAMARIA PARA POSTERIOR RECATEGORIZACIÓN.